Edad: 57 años
Indicación: Control
Historia familiar: No
Tratamiento hormonal: No
Última menstruación: hace 11 años
Número de hijos: 3
MAMOGRAFÍA DIGITAL BILATERAL CRÁNEO-CAUDAL Y MEDIO LATERAL OBLÍCUAS
NO SE OBSERVAN ALTERACIONES CUTÁNEAS NI DEL MAMELÓN.
LAS MAMAS SE PRESENTAN HETEROGÉNEAMENTE DENSAS QUE PODRÍA OCULTAR ALGUNOS NÓDULOS PEQUEÑOS (MAMAS TIPO C).
EN LA MAMA IZQUIERDA, SE VISUALIZAN DOS IMÁGENES NODULARES OVALADAS, ISODENSAS, CIRCUNSCRITAS, UNA EN EL CII, PLANO POSTERIOR, DE 6 MM, Y LA OTRA EN EL CSE, PLANO MEDIO, DE 5 MM DE DIÁMETRO MAYOR, ESTA ÚLTIMA CON CARACTERES DE GANGLIO LINFÁTICO INTRAMAMARIO.
NO SE OBSERVAN CALCIFICACIONES SOSPECHOSAS.
SE EVIDENCIAN CALCIFICACIONES PUNTIFORMES AISLADAS EN AMBAS MAMAS.
IMÁGENES NODULARES CON CARACTERES GANGLIONARES EN AMBAS REGIONES PECTOAXILARES.
CONCLUSIÓN:
- MAMAS CON ÁREAS DENSAS.
- IMAGEN NODULAR DE NATURALEZA A DETERMINAR EN MAMA IZQUIERDA.
- IMAGEN NODULAR CON CARÁCTER DE GLI EN MAMA IZQUIERDA.
- CALCIFICACIONES CON CARACTERES BENIGNO EN AMBAS MAMAS.
- BI-RADS 0 (Según la ACR). Requerirá de estudio complementario.
RECOMENDACIONES:
- SE SUGIERE ECOGRAFÍA MAMARIA PARA POSTERIOR RECATEGORIZACIÓN.